Edad: 42 años
Motivo: Control
Antecedentes familiares: No
Tratamiento hormonal: No
FUM: este mes
Hijos: 2

MAMOGRAFÍA DIGITAL BILATERAL CRÁNEO-CAUDAL Y MEDIO LATERAL OBLÍCUAS
NO SE OBSERVAN ALTERACIONES CUTÁNEAS NI DEL MAMELÓN.-
LAS MAMAS SE PRESENTAN HETEROGÉNEAMENTE DENSAS QUE PODRÍA OCULTAR ALGUNOS NÓDULOS PEQUEÑOS (MAMAS TIPO C).-
EN LA INCIDENCIA MLO, REGIÓN SUPERIOR, PLANO POSTERIOR DE LA MAMA IZQUIERDA, SE VISUALIZA UNA IMAGEN NODULAR OVALADA, ISODENSA, CIRCUSNCRITA, DE 6 MM DE DIÁMETRO, CON CARACTERES DE GANGLIO LINFÁTICO INTRAMAMARIO.-
NO SE OBSERVAN  CALCIFICACIONES SOSPECHOSAS.-
SE EVIDENCIAN CALCIFICACIONES PUNTIFORMES AISLADAS EN AMBAS MAMAS.-
IMÁGENES NODULARES CON CARACTERES GANGLIONARES EN AMBAS REGIONES PECTOAXILARES.-
CONCLUSIÓN:
- MAMAS CON ÁREAS DENSAS.-
- IMAGEN NODULAR CON CARÁCTER DE GLI EN MAMA IZQUIERDA.-
- CALCIFICACIONES CON CARACTERES BENIGNOS EN AMBAS MAMAS.-
- BI-RADS 2 (Según la ACR).-
RECOMENDACIONES:
- SE SUGIERE CORRELACIÓN CON ECOGRAFÍA MAMARIA DEBIDO AL PATRÓN MAMOGRÁFICO.-